EDAD: 54 años
MOTIVO: Primer control mamográfico
ANTECEDENTES FAMILIARES: No
TRATAMIENTO HORMONAL: No
ÚLTIMA MENSTRUACIÓN: hace 12 años
NÚMERO DE HIJOS: 7
MAMOGRAFÍA DIGITALIZADA BILATERAL CRÁNEO-CAUDAL Y MEDIO LATERAL OBLÍCUAS
No se observan alteraciones cutáneas. Impresiona pezón umbilicado bilateral.
Las mamas están compuestas por tejido adiposo casi en su totalidad (ACR tipo a).
En la unión de cuadrantes externos, plano medio de la mama izquierda, se observa un área de asimetría focal, la cual requerirá de evaluación complementaria.
Se evidencian calcificaciones vasculares incipientes en ambas mamas.
No se visualizan calcificaciones sospechosas de malignidad.
Imágenes nodulares con caracteres ganglionares, en ambas regiones pectoaxilares.
No se cuenta con estudios previos para informe comparativo.
IMPRESIÓN DIAGNÓSTICA Y VALORACIÓN:
- Área de asimetría focal en mama izquierda.
- Calcificaciones con caracteres benignos en ambas mamas.
- BI-RADS ® 0 (según la ACR). Requerirá de estudio complementario.
RECOMENDACIONES:
- Se sugiere correlación con ecografía mamaria para posterior recategorización.